Edad: 45 años
Motivo: Mamas con prótesis - Control
Antecedentes familiares: No
Terapia hormonal: No
Última menstruación: el mes pasado
Número de hijos: 1
MAMOGRAFÍA DIGITAL BILATERAL CRÁNEO-CAUDAL Y MEDIO LATERAL OBLÍCUAS Y TÉCNICA DE EKLUND
Mamas con prótesis de ubicación retroglandular.
Las mamas están compuestas por sectores dispersos de densidad fibroglandular (tipo b).
Los implantes se presentan íntegros, sin deformaciones ni desplazamientos.
No se observan calcificaciones sospechosas.
Se visualizan calcificaciones puntiformes aisladas en ambas mamas.
Imágenes nodulares con caracteres ganglionares en ambas regiones pectoaxilares, la del lado derecho parcialmente visualizada.
En estudio actual impresiona una ligera disminución de la densidad mamaria en comparación con mamografía anterior realizada en fecha 01-10-19 en este mismo servicio.
CONCLUSIÓN:
-   MAMAS CON PROTESIS.
-   CALCIFICACIONES CON CARACTERES BENIGNOS EN AMBAS MAMAS.
-   BI-RADS 2 (Según la ACR).
RECOMENDACIONES:
- SUEGERIMOS COMPLEMENTAR EL ESTUDIO CON ECOGRAFÍA MAMARIA.